Edad: 72 años
Motivo: Control
Antecedentes familiares: No
Terapia hormonal: No
FUM: hace 19 años
Hijos: 3

MAMOGRAFÍA DIGITAL BILATERAL CRÁNEO-CAUDAL Y MEDIO LATERAL OBLÍCUAS
NO SE OBSERVAN ALTERACIONES CUTÁNEAS. IMPRESIONA PEZÓN UMBILICADO BILATERAL.-
LAS MAMAS ESTÁN COMPUESTAS POR TEJIDO ADIPOSO CASI EN SU TOTALIDAD (TIPO A).
NO SE OBSERVAN CALCIFICACIONES SOSPECHOSAS.-
SE EVIDENCIAN CALCIFICACIONES VASCULARES INCIPIENTES EN AMBAS MAMAS.-
LAS REGIONES PECTOAXILARES ABARCADAS SE PRESENTAN LIBRES.-
CONCLUSIÓN:
- CALCIFICACIONES CON CARACTERES BENIGNOS EN AMBAS MAMAS.-
- BI-RADS 2 (Según la ACR).
RECOMENDACIONES:
- SE SUGIERE CONTROL ANUAL.